Edad: 50 años
Indicación: Nódulos mamarios por ecografía
Antecedentes familiares: No
Tratamiento hormonal: No
FUM: el mes pasado
Número de hijos: 6

MAMOGRAFÍA DIGITALIZADA BILATERAL CRÁNEO-CAUDAL Y MEDIO LATERAL OBLÍCUAS
No se observan alteraciones cutáneas ni del pezón.
Las mamas están compuestas por sectores dispersos de densidad fibroglandular (ACR tipo b).
En la incidencia MLO, región superior, plano posterior de la mama izquierda, se visualiza una imagen nodular ovalada, isodensa, circunscrita, de 8 mm de diámetro mayor, ya delimitada en mamografía anterior, con caracteres de ganglio linfático intramamario.
Se evidencian calcificaciones puntiformes aisladas en ambas mamas.
No se observan calcificaciones sospechosas de malignidad.
Imágenes nodulares con caracteres ganglionares, en ambas regiones pectoaxilares.
IMPRESIÓN DIAGNÓSTICA Y VALORACIÓN:
- Imagen nodular con carácter de GLI en la mama izquierda.
Ecografía mamaria con que contamos informa formaciones quísticas en la mama derecha y ganglio intramamario en la mama izquierda.
- Calcificaciones con caracteres benignos en ambas mamas.
- En confrontación mamográfica y ecográfica, corresponde a BI-RADS ® 2 (según la ACR).
RECOMENDACIONES:
- Se sugiere correlación con ecografía mamaria actualizada y control mamográfico anual.